Edad: 43 años
Motivo: Nódulos mamarios bilaterales
Historia familiar: No
Terapia hormonal: ACO
Última menstruación: este mes
Hijos: 2
MAMOGRAFÍA DIGITALIZADA BILATERAL CRÁNEO-CAUDAL Y MEDIO LATERAL OBLÍCUAS
No se observan alteraciones cutáneas ni del pezón.
Las mamas son muy densas, lo que disminuye la sensibilidad mamográfica (ACR tipo d).
En ambas mamas impresionan algunas opacidades nodulares ovaladas, isodensas y de márgenes oscurecidos, que miden entre 4 y 10 mm de diámetro mayor, ya delimitadas en mamografía anterior.
Se evidencian calcificaciones puntiformes aisladas en ambas mamas.
No se visualizan calcificaciones sospechosas de malignidad.
Imágenes nodulares con caracteres ganglionares en ambas regiones pectoaxilares.
CONCLUSIÓN:
- Mamas densas.
- Opacidades nodulares en ambas mamas, las cuales, según ecografía mamaria previa, corresponderían a formaciones quísticas simples.
- Calcificaciones con caracteres benignos en ambas mamas.
- BI-RADS ® 2 (según la ACR).
RECOMENDACIONES:
- Se sugiere correlación con ecografía mamaria actualizada y control mamográfico anual.